EDAD: 42 años
MOTIVO: Control
ANTECEDENTES FAMILIARES: No
TERAPIA HORMONAL: No
FUM: el mes pasado
NÚMERO DE HIJOS: 1
MAMOGRAFÍA DIGITALIZADA BILATERAL CRÁNEO-CAUDAL Y MEDIO LATERAL OBLÍCUAS
NO SE OBSERVAN ALTERACIONES CUTÁNEAS NI DEL PEZÓN.
LAS MAMAS SON MUY DENSAS, LO QUE DISMINUYE LA SENSIBILIDAD MAMOGRÁFICA (TIPO D).
EN AMBAS MAMAS IMPRESIONAN VARIAS OPACIDADES NODULARES OVALADAS, ISODENSAS Y DE MÁRGENES OSCURECIDOS, QUE MIDEN ENTRE 3 Y 7 MM DE DIÁMETRO MAYOR.
NO SE OBSERVAN CALCIFICACIONES SOSPECHOSAS.
IMÁGENES NODULARES CON CARACTERES GANGLIONARES EN AMBAS REGIONES PECTOAXILARES.
CONCLUSIÓN:
- MAMAS DENSAS.
- OPACIDADES NODULARES DE NATURALEZA A DETERMINAR EM AMBAS MAMAS.
- BI-RADS 0 (Según la ACR). Requerirá de estudio complementario.
RECOMENDACIONES:
- SE SUGIERE ECOGRAFÍA MAMARIA PARA POSTERIOR RECATEGORIZACIÓN.